Edad: 54 años
Indicación: Control
Antecedentes familiares: Prima(s)
Tratamiento hormonal: No
Última menstruación: hace 9 meses
Número de hijos: 1
MAMOGRAFÍA DIGITAL BILATERAL CRÁNEO-CAUDAL Y MEDIO LATERAL OBLÍCUAS
NO SE OBSERVAN ALTERACIONES CUTÁNEAS NI DEL MAMELÓN.
LAS MAMAS SE PRESENTAN HETEROGÉNEAMENTE DENSAS QUE PODRÍA OCULTAR ALGUNOS NÓDULOS PEQUEÑOS (MAMAS TIPO C).
EN LA UNIÓN DE CUADRANTES EXTERNOS, PLANO POSTERIOR DE LA MAMA DERECHA, IMPRESIONA UNA IMAGEN NODULAR OVALADA, ISODENSA Y DE MÁRGENES OSCURECIDOS, DE 7 MM DE DIÁMETRO MAYOR, LA CUAL REQUERIRÁ DE EVALUACIÓN ECOGRÁFICA COMPLEMENTARIA.
NO SE OBSERVAN CALCIFICACIONES SOSPECHOSAS.
SE EVIDENCIAN CALCIFICACIONES PUNTIFORMES AISLADAS EN AMBAS MAMAS.
IMÁGENES NODULARES CON CARACTERES GANGLIONARES EN AMBAS REGIONES PECTOAXILARES.
SIN CAMBIOS SIGNIFICATIVOS CON RESPECTO A MAMOGRAFÍA ANTERIOR REALIZADA EN FECHA 28-12-20 EN ESTE MISMO SERVICIO.
CONCLUSIÓN:
- MAMAS CON ÁREAS DENSAS.
- IMAGEN NODULAR DE NATURALEZA A DETERMINAR EN MAMA DERECHA.
- CALCIFICACIONES CON CARACTERES BENIGNOS EN AMBAS MAMAS.
- BI-RADS 0 (Según la ACR). Requerirá de estudio complementario.
RECOMENDACIONES:
- SE SUGIERE ECOGRAFÍA MAMARIA PARA POSTERIOR RECATEGORIZACIÓN.